Edad: 41 años
Motivo: Control
Antecedentes familiares: No
Tratamiento hormonal: No
Última menstruación: hace más de 1 año
Hijos: 2

MAMOGRAFÍA DIGITAL BILATERAL CRÁNEO-CAUDAL Y MEDIO LATERAL OBLÍCUAS
NO SE OBSERVAN ALTERACIONES CUTÁNEAS NI DEL MAMELÓN.
LAS MAMAS SE PRESENTAN HETEROGÉNEAMENTE DENSAS QUE PODRÍA OCULTAR ALGUNOS NÓDULOS PEQUEÑOS (MAMAS TIPO C).
EN AMBAS MAMAS SE VISUALIZAN ALGUNAS IMÁGENES NODULARES OVALADAS, ISODENSAS Y DE MÁRGENES OSCURECIDOS, LA DE MEJOR DELIMITACIÓN SE UBICA EN LA REGIÓN RETROAREOLAR DE LA MAMA DERECHA, Y MIDE 5 MM DE DIÁMETRO MAYOR.
NO SE OBSERVAN CALCIFICACIONES SOSPECHOSAS.
IMÁGENES NODULARES CON CARACTERES GANGLIONARES EN AMBAS REGIONES PECTOAXILARES.
SIN CAMBIOS SIGNIFICATIVOS CON RESPECTO A MAMOGRAFÍA ANTERIOR DEL 16-10-19.
CONCLUSIÓN:
- MAMAS CON ÁREAS DENSAS.
- IMÁGENES NODULARES EN AMBAS MAMAS, LAS CUALES SEGÚN ECOGRAFÍA MAMARIA REALIZADA EN FECHA 23-01-19 CORRESPONDERÍAN A FORMACIONES QUÍSTICAS SIMPLES. BI-RADS 2 (Según la ACR).
RECOMENDACIONES:
- SE SUGIERE CORRELACIÓN CON ECOGRAFÍA MAMARIA ACTUALIZADA Y CONTROL MAMOGRÁFICO ANUAL.